EDAD: 52 años
MOTIVO DEL ESTUDIO: Control
HISTORIA FAMILIAR: No
TERAPIA HORMONAL: No
ÚLTIMA MENSTRUACIÓN: hace 2 meses
NÚMERO DE HIJOS: 5
MAMOGRAFÍA DIGITALIZADA BILATERAL CRÁNEO-CAUDAL Y MEDIO LATERAL OBLÍCUAS
No se observan alteraciones cutáneas ni del pezón.
Las mamas están compuestas por sectores dispersos de densidad fibroglandular (mamas tipo b).
No se observan calcificaciones sospechosas.
Se visualizan calcificaciones redondeadas aisladas en ambas mamas y una calcificación anular en la mama derecha.
Imágenes nodulares con caracteres ganglionares, en ambas regiones pectoaxilares.
Sin cambios significativos con respecto a mamografía anterior.
CONCLUSIÓN:
- Calcificaciones con caracteres benignos en ambas mamas.
- Bi-rads 2 (según la ACR).
RECOMENDACIONES:
- Se sugiere correlación con ecografía mamaria y control mamográfico anual.